EDAD: 46 años
MOTIVO DEL ESTUDIO: Mama con prótesis - Control
HISTORIA FAMILIAR: No
TERAPIA HORMONAL: ACO
ÚLTIMA MENSTRUACIÓN: este mes
HIJOS: 2
MAMOGRAFÍA DIGITALIZADA BILATERAL CRÁNEO-CAUDAL Y MEDIO LATERAL OBLÍCUAS
Mamas de ubicación retroglandular.
Las mamas se presentan heterogéneamente densas que podría ocultar algunos nódulos pequeños (ACR tipo c).
La cápsula de los implantes se presentas íntegras, sin embargo, la del lado izquierdo, impresiona con una ligera lobulación de su contorno superior, la cual persiste en las dos incidencias (¿herniación protésica?).
Se evidencian calcificaciones puntiformes aisladas en ambas mamas.
No se observan calcificaciones sospechosas de malignidad.
Imágenes nodulares con caracteres ganglionares, en ambas regiones pectoaxilares.
No se cuenta con estudios previos para informe comparativo.
VALORACIÓN:
- BI-RADS ® 0 (según la ACR). Requerirá de imágenes adicionales.
RECOMENDACIONES:
- Se sugiere correlación con ecografía mamaria y/o con estudios anteriores, para posterior recategorización.